Edad: 40 años
Motivo del estudio: Control
Antecedentes familiares: No
Tratamiento hormonal: No
Última menstruación: este mes
Número de hijos: 2
MAMOGRAFÍA DIGITAL BILATERAL CRÁNEO-CAUDAL Y MEDIO LATERAL OBLÍCUAS
NO SE OBSERVAN ALTERACIONES CUTÁNEAS NI DEL MAMELÓN.-
LAS MAMAS SE PRESENTAN HETEROGÉNEAMENTE DENSAS QUE PODRÍA OCULTAR ALGUNOS NÓDULOS PEQUEÑOS, OBSERVÁNDOSE MAYOR CONFLUENCIA ESTROMAL EN AMBAS REGIONES RETROAREOLARES (MAMAS TIPO C).-
NO SE OBSERVAN  CALCIFICACIONES SOSPECHOSAS.-
IMÁGENES NODULARES CON CARACTERES GANGLIONARES EN AMBAS REGIONES PECTOAXILARES.-
CONCLUSIÓN:
- MAMAS CON ÁREAS DENSAS.-
- BI-RADS 2 (Según la ACR).-
RECOMENDACIONES:
- SE SUGIERE CORRELACIÓN CON ECOGRAFÍA MAMARIA DEBIDO AL PATRÓN MAMOGRÁFICO.-